Edad: 46 años
Motivo del estudio: Biopsia de microcalcificaciones en mama izquierda - Control
Historia familiar: No
Tratamiento hormonal: No
Última menstruación: el mes pasado
Hijos: 3
MAMOGRAFÍA DIGITAL BILATERAL CRÁNEO-CAUDAL Y MEDIO LATERAL OBLÍCUAS
NO SE OBSERVAN ALTERACIONES CUTÁNEAS NI DEL MAMELÓN.
LAS MAMAS SE PRESENTAN HETEROGÉNEAMENTE DENSAS QUE PODRÍA OCULTAR ALGUNOS NÓDULOS PEQUEÑOS (MAMAS TIPO C).
NO SE OBSERVAN CALCIFICACIONES SOSPECHOSAS.
SE EVIDENCIAN CALCIFICACIONES PUNTIFORMES AISLADAS EN AMBAS MAMAS Y UNA IMAGEN DE DENSIDAD METÁLICA EN LA UNIÓN DE CUADRANTES SUPERIORES, PLANO MEDIO DE LA MAMA IZQUIERDA (ANTECEDENTE DE MARCACIÓN POR BIOPSIA DE MICROCALCIFICACIONES).
SE OBSERVAN IMÁGENES NODULARES CON CARACTERES GANGLIONARES EN AMBAS REGIONES PECTOAXILARES.
EN ESTUDIO ACTUAL YA NO VISUALIZAMOS CALCIFICACIONES AGRUPADAS EN LA MAMA IZQUIERDA, DESCRITAS EN MAMOGRAFÍA ANTERIOR DE FECHA 13-05-19.
BIOPSIA DE MICROCALCIFICACIONES EN MAMA IZQUIERDA PRACTICADA EL 25-10-19 INFORMA AUSENCIA DE MALIGNIDAD.
CONCLUSIÓN:
- MAMAS CON ÁREAS DENSAS.
- CALCIFICACIONES CON CARACTERES BENIGNOS EN AMBAS MAMAS.
- BI-RADS 2 (Según la ACR).
RECOMENDACIONES:
- SE SUGIERE CORRELACIÓN CON ECOGRAFÍA MAMARIA DEBIDO AL PATRÓN MAMOGRÁFICO Y CONTROLES SEGÚN CRITERIO DEL MÉDICO TRATANTE.